Edad: 69 años
Motivo del estudio: Control
Antecedentes familiares: No
Tratamiento hormonal: No
Última menstruación: hace 29 años
Número de hijos: 0
MAMOGRAFÍA DIGITAL BILATERAL CRÁNEO-CAUDAL Y MEDIO LATERAL OBLÍCUAS
NO SE OBSERVAN ALTERACIONES CUTÁNEAS NI DEL MAMELÓN.
LAS MAMAS ESTÁN COMPUESTAS POR TEJIDO ADIPOSO CASI EN SU TOTALIDAD (TIPO A).
EN EL CSE, PLANO MEDIO DE LA MAMA IZQUIERDA, SE VISUALIZAN AL MENOS TRES IMÁGENES NODULARES OVALADAS, ISODENSAS, CIRCUSNCRITAS, QUE MIDEN ENTRE 4 Y 7 MM DE DIÁMETRO MAYOR.
NO SE OBSERVAN CALCIFICACIONES SOSPECHOSAS.
SE EVIDENCIAN CALCIFICACIONES VASCULARES INCIPIENTES Y PUNTIFORMES AISLADAS EN AMBAS MAMAS.
IMÁGENES NODULARES CON CARACTERES GANGLIONARES DE ASPECTO HABITUAL, EN AMBAS REGIONES PECTOAXILARES.
CONCLUSIÓN:
- IMÁGENES NODULARES DE NATURALEZA A DETERMINAR EN MAMA IZQUIERDA.
- CALCIFICACIONES CON CARACTERES BENIGNOS EN AMBAS MAMAS.
- BI-RADS 0 (Según la ACR). Requerirá de estudio complementario.
RECOMENDACIONES:
- SE SUGIERE ECOGRAFÍA MAMARIA PARA POSTERIOR RECATEGORIZACIÓN.